Edad: 46 años
Motivo: Nódulos en ambas mamas
Antecedentes familiares: Abuela(s)
Terapia hormonal: ACO
FUM: este mes
Número de hijos: 2
MAMOGRAFÍA DIGITALIZADA BILATERAL CRÁNEO-CAUDAL Y MEDIO LATERAL OBLÍCUAS
No se observan alteraciones cutáneas ni del pezón.
Las mamas se presentan heterogéneamente densas que podría ocultar algunos nódulos pequeños (ACR tipo c).
En el CSI, plano medio de la mama derecha, se visualiza una imagen nodular redondeada, isodensa, circunscrita, de 10 mm de diámetro, asociada a calcificaciones redondeadas, ya delimitada en mamografía anterior y sin cambios significativos.
En el CIE, plano anterior de la mama izquierda, se observa otra imagen nodular ovalada, isodensa, circunscrita, de 8 mm de diámetro mayor, también visualizada en mamografía anterior y sin cambios significativos.
No se visualizan calcificaciones sospechosas.
Se evidencian calcificaciones puntiformes aisladas en ambas mamas.
Imágenes nodulares con caracteres ganglionares en ambas regiones pectoaxilares, algunos parcialmente visualizados.
CONCLUSIÓN:
- Mamas con áreas densas.
- Calcificaciones con caracteres benignos en ambas mamas.
- Imágenes nodulares en ambas mamas, las cuales, según ecografía mamaria previa, corresponderían a formaciones nodulares hipoecogénicas. BI-RADS ® 3 (según la ACR).
RECOMENDACIONES:
- Se sugiere control semestral.